EDAD: 77 años
MOTIVO DEL ESTUDIO: Primer control mamográfico
ANTECEDENTES FAMILIARES: No
TRATAMIENTO HORMONAL: No
ÚLTIMA MENSTRUACIÓN: hace 25 años
NÚMERO DE HIJOS: 4

MAMOGRAFÍA DIGITALIZADA BILATERAL CRÁNEO-CAUDAL Y MEDIO LATERAL OBLÍCUAS
No se observan alteraciones cutáneas ni del pezón.
Las mamas se presentan heterogéneamente densas en ambas regiones retroareolares, que podrían ocultar algunos nódulos pequeños, el resto de las dos mamas se compone principalmente de tejido adiposo (mamas tipo c).
No se observan calcificaciones sospechosas.
Se visualizan calcificaciones vasculares incipientes y redondeadas aisladas en ambas mamas.
Imágenes nodulares con caracteres ganglionares en ambas regiones pectoaxilares.
CONCLUSIÓN:
- Mamas con áreas densas.
- Calcificaciones con caracteres benignos en ambas mamas.
- Bi-rads 2 (según la ACR).
RECOMENDACIONES:
- Se sugiere correlación con ecografía mamaria debido al patrón mamográfico y control mamográfico anual.